EDAD: 49 años
INDICACIÓN: Control
HISTORIA FAMILIAR: No
TERAPIA HORMONAL: Si
ÚLTIMA MENSTRUACIÓN: este mes
HIJOS: 1

MAMOGRAFÍA DIGITALIZADA BILATERAL CRÁNEO-CAUDAL Y MEDIO LATERAL OBLÍCUAS
No se observan alteraciones cutáneas ni del pezón.
Las mamas se presentan heterogéneamente densas que podrían ocultar algunos nódulos pequeños (ACR tipo c).
En el CSI, plano medio de la mama izquierda, se visualiza una calcificación grosera, en “palomita de maíz”, con caracteres de fibroadenoma involutivo calcificado, ya delimitada en mamografía anterior.
En ambas mamas impresionan algunas pequeñas opacidades nodulares ovaladas, isodensas y de márgenes oscurecidos, que miden entre 3 y 5 mm de diámetro mayor.
No se observan calcificaciones sospechosas de malignidad.
Se evidencian calcificaciones puntiformes aisladas en ambas mamas.
Las regiones pectoaxilares abarcadas se presentan libres.
CONCLUSIÓN Y VALORACIÓN:
- Mamas con áreas densas.
- Imagen compatible con fibroadenoma calcificado en la mama izquierda.
- Opacidades nodulares de naturaleza a determinar en ambas mamas.
- Calcificaciones con caracteres benignos en ambas mamas.
- BI-RADS ® 0 (según la ACR).
RECOMENDACIONES:
- Se sugiere correlación con ecografía mamaria para posterior recategorización.